EDAD: 44 años
MOTIVO DEL ESTUDIO: Control
HISTORIA FAMILIAR: Tía(s)
TRATAMIENTO HORMONAL: No
FUM: el mes pasado
HIJOS: 1
MAMOGRAFÍA DIGITAL BILATERAL CRÁNEO-CAUDAL Y MEDIO LATERAL OBLÍCUAS
NO SE EVIDENCIAN CALTERACIONES CUTÁNEAS NI DEL MAMELÓN.
LAS MAMAS SON MUY DENSAS, LO QUE DISMINUYE LA SENSIBILIDAD MAMOGRÁFICA (TIPO D).
EN AMBAS MAMAS SE VISUALIZAN VARIAS IMÁGENES NODULARES OVALADAS, ISODENSAS Y DE MÁRGENES OSCURECIDOS, LAS DE MEJOR DELIMITACIÓN Y MAYOR TAMAÑO SE UBICAN EN EL CSE, PLANO MEDIO-POSTERIOR DE LA MAMA DERECHA, DE 25 MM Y EN LA UNIÓN DE CUADRANTES SUPERIORES, PLANO POSTERIOR DE LA MAMA IZQUERDA Y MIDE 26 MM DE DIÁMETRO MAYOR.
NO SE OBSERVAN CALCIFICACIONES SOSPECHOSAS.
SE EVIDENCIAN CALCIFICACIONES PUNTIFORMES AISLADAS EN AMBAS MAMAS.
IMÁGENES NODULARES CON CARACTERES GANGLIONARES EN AMBAS REGIONES PECTOAXILARES.
CONCLUSIÓN:
- MAMAS DENSAS.
- CALCIFICACIONES CON CARACTERES BENIGNOS EN AMBAS MAMAS.
- IMÁGENES NODULARES EN AMBAS MAMAS, LAS CUALES SEGÚN ECOGRAFÍA MAMARIA REALIZADA EN FECHA 31-10-20 CORRESPONDERÍAN A QUISTES SIMPLES.
- BI-RADS 2 (Según la ACR).
RECOMENDACIONES:
- SE SUGIERE CONTROLES SEGÚN CRITERIO DEL MÉDICO TRATANTE.